Edad: 52 años
Motivo: Control
Historia familiar: No
Terapia hormonal: No
Última menstruación: hace 1 año
Número de hijos: 2

MAMOGRAFÍA DIGITALIZADA BILATERAL CRÁNEO-CAUDAL Y MEDIO LATERAL OBLÍCUAS
No se observan alteraciones cutáneas ni del pezón.
Las mamas están compuestas por sectores dispersos de densidad fibroglandular (ACR tipo b).
En el CSE, plano posterior de la mama izquierda, se visualizan al menos dos pequeñas imágenes nodulares ovaladas, isodensa, circunscritas, de 3 y 4 mm de diámetro mayor, ya descritas en mamografía anterior, con caracteres de ganglios linfáticos intramamarios.
No se evidencian calcificaciones sospechosas de malignidad.
Se observan calcificaciones puntiformes aisladas en ambas mamas.
Imágenes nodulares con caracteres ganglionares en ambas regiones pectoaxilares. Impresiona retracción cutánea en la región pectoaxilar derecha, en probable relación a cambios posquirúrgicos.
Ecografía mamaria previa informa mamas ecográficamente normales.
CONCLUSIÓN Y VALORACIÓN:
- Imágenes nodulares con caracteres de GLI en la mama izquierda.
- Calcificaciones con caracteres benignos en ambas mamas.
- BI-RADS ® 2 (según la ACR).
RECOMENDACIONES:
- Se sugiere control anual.